Edad: 44 años
Motivo: Mastectomía derecha
Antecedentes familiares: No
Tratamiento hormonal: No
FUM: este mes
Número de hijos: 0
MAMOGRAFÍA DIGITALIZADA IZQUIERDA CRÁNEO-CAUDAL, MEDIO LATERAL OBLÍCUA Y LATERAL ESTRICTA
No se observan alteraciones cutáneas ni del pezón.
La mama se presenta heterogéneamente densa, lo que podría ocultar algunos nódulos pequeños (ACR tipo c).
No se observan calcificaciones sospechosas.
Se visualizan calcificaciones puntiformes aisladas.
Imágenes nodulares con caracteres ganglionares en la región pectoaxilar.
Sin cambios significativos con respecto a mamografías anteriores.
Última ecografía mamaria con la que contamos informa mama izquierda sin cambios patológicos.
IMPRESIÓN DIAGNÓSTICA Y VALORACIÓN:
- Mama con áreas densas.
- Calcificaciones con caracteres benignos.
- BI-RADS ® 2 (según la ACR).
RECOMENDACIONES:
- Sugerimos control anual.